Edad: 72 años
Motivo del estudio: Control
Antecedentes familiares: No
Tratamiento hormonal: T4
Última menstruación: hace 22 años
Hijos: 2
MAMOGRAFÍA DIGITALIZADA BILATERAL CRÁNEO-CAUDAL Y MEDIO LATERAL OBLÍCUAS
No se observan alteraciones cutáneas ni del pezón.
Las mamas se presentan heterogéneamente densas que podría ocultar algunos nódulos pequeños, observándose mayor confluencia estromal en ambas regiones retroareolares (mamas tipo c).
No se observan calcificaciones sospechosas.
Se evidencian calcificaciones vasculares incipientes en ambas mamas y una anular en la mama derecha.
Imágenes nodulares visualizados parcialmente, con caracteres ganglionares, en ambas regiones pectoaxilares.
Sin cambios significativos con respecto a mamografía anterior.
CONCLUSIÓN:
- Mamas con áreas densas.
- Calcificaciones con caracteres benignos en ambas mamas.
- Bi-rads 2 (según la ACR).
RECOMENDACIONES:
- Se sugiere correlación con ecografía mamaria debido al patrón mamográfico.